Edad: 62 años
Motivo: Mamas con prótesis
Antecedentes familiares: No
Tratamiento hormonal: No
FUM: hace 14 años
Número de hijos: 3

MAMOGRAFÍA DIGITALIZADA BILATERAL CRÁNEO-CAUDAL, MEDIO LATERAL OBLÍCUA E INCIDENCIAS DE EKLUND
Mamas con prótesis de ubicación retroglandular.
Las mamas están compuestas por sectores dispersos de densidad fibroglandular (mamas tipo b).
En el CSE, plano medio de la mama derecha, se visualiza una pequeña imagen nodular ovalada, isodensa, circunscrita, de 5 mm de diámetro mayor, con caracteres de ganglio linfático intramamario.
Los implantes se presentan íntegros y sin desplazamientos
No se evidencian calcificaciones sospechosas.
Se visualizan calcificaciones puntiformes aisladas en ambas mamas.
Imágenes nodulares con caracteres ganglionares en ambas regiones pectoaxilares.
CONCLUSIÓN:
-   MAMAS CON PROTESIS.
-   IMAGEN NODULAR CON CARÁCTER DE GLI EN LA MAMA DERECHA.
-   CALCIFICACIONES CON CARACTERES BENIGNOS EN AMBAS MAMAS.
-  BI-RADS 2 (Según la ACR).
RECOMENDACIONES:
- SUERIMOS CORRELACIÓN CON ECOGRAFÍA MAMARIA Y CONTROL MAMOGRÁFICO ANUAL.